Edad: 57 años
Indicación: Control
Historia familiar: No
Terapia hormonal: No
FUM: hace 9 años
Hijos: 3
MAMOGRAFÍA DIGITALIZADA BILATERAL CRÁNEO-CAUDAL Y MEDIO LATERAL OBLÍCUAS
No se observan alteraciones cutáneas ni del pezón.
Las mamas están compuestas por sectores dispersos de densidad fibroglandular (ACR tipo b).
Se evidencian calcificaciones puntiformes aisladas en ambas mamas.
No se visualizan calcificaciones sospechosas de malignidad.
Imágenes nodulares con caracteres ganglionares en la región pectoaxilar derecha.
No se cuenta con mamografía anterior para informe comparativo.
Ecografía mamaria previa informa mamas ecográficamente normales.
CONCLUSIÓN:
- Calcificaciones con caracteres benignos en ambas mamas.
- BI-RADS ® 2 (según la ACR).
RECOMENDACIONES:
- Se sugiere control anual.